EDAD: 79 años
MOTIVO DEL ESTUDIO: Control
ANTECEDENTES FAMILIARES: Hermana(s)
TERAPIA HORMONAL: No
FUM: hace 37 años
NÚMERO DE HIJOS: 2

MAMOGRAFÍA DIGITAL BILATERAL CRÁNEO-CAUDAL Y MEDIO LATERAL OBLÍCUAS
NO SE OBSERVAN ALTERACIONES CUTÁNEAS NI DEL MAMELÓN.
LAS MAMAS ESTÁN COMPUESTAS POR SECTORES DISPERSOS DE DENSIDAD FIBROGLANDULAR (MAMAS TIPO B).
EN EL CSE, PLANO MEDIO DE LA MAMA DERECHA, SE VISUALIZAN AL MENOS DOS PEQUEÑAS IMÁGENES NODULARES REDONDEADAS, ISODENSAS, CIRCUNSCRITAS, DE 4 Y 5 MM DE DIÁMETRO, LAS CUALES REQUERIRÁN DE EVALUACIÓN ECOGRÁFICA.
NO SE OBSERVAN CALCIFICACIONES SOSPECHOSAS.
SE EVIDENCIAN CALCIFICACIONES VASCULARES INCIPIENTES Y REDONDEADAS AISLADAS EN AMBAS MAMAS.
IMÁGENES NODULARES CON CARACTERES GANGLIONARES EN AMBAS REGIONES PECTOAXILARES.
EN ESTUDIO ACTUAL VISUALIZAMOS IMÁGENES NODULARES EN LA MAMA DERECHA, NO DELIMITADAS EN MAMOGRAFÍA ANTERIOR DE FECHA 16-06-21.
CONCLUSIÓN:
- IMÁGENES NODULARES DE NATURALEZA A DETERMINAR EN LA MAMA DERECHA.
- CALCIFICACIONES CON CARACTERES BENIGNOS EN AMBAS MAMAS.
- BI-RADS 0 (Según la ACR). Requerirá de estudio complementario.
RECOMENDACIONES:
- SE SUGIERE ECOGRAFÍA MAMARIA PARA POSTERIOR RECATEGORIZACIÓN Y CONTROLES SEGÚN CRITERIO DEL MÉDICO TRATANTE.